Edad: 60 años
Indicación: Control
Historia familiar: Abuela(s)
Terapia hormonal: T4
FUM: hace 14 años
Hijos: 2

MAMOGRAFÍA DIGITAL BILATERAL CRÁNEO-CAUDAL Y MEDIO LATERAL OBLÍCUAS
NO SE OBSERVAN ALTERACIONES CUTÁNEAS NI DEL MAMELÓN.
LAS MAMAS SE PRESENTAN HETEROGÉNEAMENTE DENSAS QUE PODRÍA OCULTAR ALGUNOS NÓDULOS PEQUEÑOS (MAMAS TIPO C).
EN AMBAS MAMAS IMPRESIONAN ALGUNAS IMÁGENES NODULARES OVALADAS, ISODENSAS Y DE MÁRGENES OSCURECIDOS, LA DE MEJOR DELIMITACIÓN Y MAYOR TAMAÑO SE OBSERVA EN LA UNIÓN DE CUADRANTES EXTERNOS, PLANO MEDIO DE LA MAMA IZQUIERDA Y MIDE 6 MM DE DIÁMETRO MAYOR, CON CALCIFICACIONES GROSERAS, EN “PALOMITAS DE MAÍZ” ASOCIADAS.
NO SE OBSERVAN CALCIFICACIONES SOSPECHOSAS.
SE EVIDENCIAN CALCIFICACIONES AISLADAS CON CARACTERES DE BENIGNIDAD EN AMBAS MAMAS.
LAS REGIONES PECTOAXILARES ABARCADAS SE PRESENTAN LIBRES.
SIN CAMBIOS SIGNIFICATIVOS CON RESPECTO A MAMOGRAFÍAS ANTERIORES REALIZADAS EN FECHA 01-04-19 Y 27-07-21 EN ESTE MISMO SERVICIO.
CONCLUSIÓN:
- MAMAS CON ÁREAS DENSAS.
- IMÁGENES NODULARES DE NATURALEZA A DETERMINAR EN AMBAS MAMAS.
- CALCIFICACIONES CON CARACTERES BENIGNOS EN AMBAS MAMAS.
- BI-RADS 0 (Según la ACR). Requerirá de estudio complementario.
RECOMENDACIONES:
- SE SUGIERE ECOGRAFÍA MAMARIA PARA POSTERIOR RECATEGORIZACIÓN.